Edad: 55 años
Motivo: Control
Historia familiar: No
Terapia hormonal: No
FUM: hace 4 años
Número de hijos: 1
MAMOGRAFÍA DIGITALIZADA BILATERAL CRÁNEO-CAUDAL Y MEDIO LATERAL OBLÍCUAS
NO SE OBSERVAN ALTERACIONES CUTÁNEAS NI DEL PEZÓN.
LAS MAMAS SE PRESENTAN HETEROGÉNEAMENTE DENSAS QUE PODRÍA OCULTAR ALGUNOS NÓDULOS PEQUEÑOS (MAMAS TIPO C).
EN EL CSE, PLANO MEDIO DE LA MAMA DERECHA, SE VISUALIZA UNA IMAGEN NODULAR OVALADA, ISODENSA, CIRCUNSCRIPTA, DE 5 MM DE DIÁMETRO MAYOR, CON CARACTERES DE GANGLIO LINFÁTICO INTRAMAMARIO.
NO SE OBSERVAN CALCIFICACIONES SOSPECHOSAS.
SE EVIDENCIAN CALCIFICACIONES PUNTIFORMES AISLADAS EN AMBAS MAMAS.
IMÁGENES NODULARES CON CARACTERES GANGLIONARES EN AMBAS REGIONES PECTOAXILARES.
SIN CAMBIOS SIGNFICATIVOS CON RESPECTO A MAMOGRAFÍA ANTERIOR.
CONCLUSIÓN:
- MAMAS CON ÁREAS DENSAS.
- IMAGEN NODULAR CON CARÁCTER DE GLI EN LA MAMA DERECHA.
- CALCIFICACIONES CON CARACTERES BENIGNOS EN AMBAS MAMAS.
- BI-RADS 2 (Según la ACR).
RECOMENDACIONES:
- SE SUGIERE CORRELACIÓN CON ECOGRAFÍA MAMARIA DEBIDO AL PATRÓN MAMOGRÁFICO.